Edad: 73 años
Indicación: Mastectomía derecha por Cancer
Antecedentes familiares: Hermana(s)
Tratamiento hormonal: No
FUM: hace 24 años
Hijos: 2

MAMOGRAFÍA DIGITAL IZQUIERDA CRÁNEO-CAUDAL, MEDIO LATERAL OBLÍCUA Y LATERAL ESTRICTA
NO SE OBSERVAN ALTERACIONES CUTÁNEAS NI DEL PEZÓN.
LA MAMA ESTÁ COMPUESTA POR SECTORES DISPERSOS DE DENSIDAD FIBROGLANDULAR. OBSERVÁNDOSE MAYOR CONFLUENCIA ESTROMAL EN LA REGIÓN RETROAREOLAR (MAMA TIPO B)
NO SE OBSERVAN CALCIFICACIONES SOSPECHOSAS.
SE VISUALIZAN CALCIFICACIONES VASCULARES INCIPIENTES.
IMAGEN NODULAR CON CARÁCTER GANGLIONAR EN LA REGIÓN PECTOAXILAR.
SIN CAMBIOS SIGNIFICATIVOS CON RESPECTO A MAMOGRAFÍA ANTERIOR.
CONCLUSIÓN:
- CALCIFICACIONES CON CARACTERES BENIGNOS.
- BI-RADS 2 (Según la ACR).
RECOMENDACIONES:
- SUGERIMOS CONTROL MAMOGRÁFICO ANUAL.